EDAD: 60 años
MOTIVO: Control de nódulos
ANTECEDENTES FAMILIARES: No
TERAPIA HORMONAL: No
ÚLTIMA MENSTRUACIÓN: hace 15 años
NÚMERO DE HIJOS: 2

MAMOGRAFÍA DIGITALIZADA BILATERAL CRÁNEO-CAUDAL Y MEDIO LATERAL OBLÍCUAS
No se observan alteraciones cutáneas ni del pezón.
Las mamas se presentan heterogéneamente densas que podría ocultar algunos nódulos pequeños (ACR tipo c).
En ambas mamas se observan varias opacidades nodulares ovaladas, isodensas, algunas circunscritas y otras de márgenes oscurecidos, la de mejor delimitación y mayor tamaño se ubica en el CII, plano medio de la mama derecha, y mide 10 mm de diámetro mayor.
En el CSE, plano posterior de ambas mamas, se visualizan al menos tres imágenes nodulares ovaladas, isodensas, circunscritas, dos del lado derecho, de 3 y 4 mm y una del lado izquierdo, de 5 mm de diámetro mayor, con caracteres de ganglios linfáticos intramamarios.
Se evidencian calcificaciones vasculares incipientes en ambas mamas.
No se visualizan calcificaciones sospechosas de malignidad.
Imágenes nodulares visualizados parcialmente, con caracteres ganglionares, en la región pectoaxilar izquierda.
No se cuenta con estudios previos para informe comparativo.
IMPRESIÓN DIAGNOSTICA Y VALORACIÓN:
- Mamas con áreas densas.
- Opacidades nodulares, de naturaleza a determinar, en ambas mamas.
- Imágenes nodulares con caracteres de GLI en ambas mamas.
- Calcificaciones con caracteres benignos en ambas mamas.
- BI-RADS ® 0 (según la ACR). Requerirá de estudio complementario.
RECOMENDACIONES:
- Se sugiere correlación con ecografía mamaria para posterior recategorización.